Edad: 45 años
Motivo: Prótesis mamaria
Antecedentes familiares: Madre
Tratamiento hormonal: No
FUM: este mes
Hijos: 1
MAMOGRAFÍA DIGITALIZADA BILATERAL CRÁNEO-CAUDAL, MEDIO LATERAL OBLÍCUA Y TÉCNICA DE EKLUND EN INCIDENCIA CC
Mamas con prótesis de ubicación retropectoral.
Las mamas se presentan heterogéneamente densas, que podría ocultar algunos nódulos pequeños (mamas tipo c).
Los implantes se presentan íntegros, sin deformaciones ni desplazamientos.
No se observan calcificaciones sospechosas.
Se visualizan calcificaciones aisladas con caracteres de benignidad en ambas mamas.
Las regiones pectoaxilares abarcadas se presentan libres.
CONCLUSIÓN:
-   MAMAS CON PROTESIS.
-   MAMAS CON ÁREAS DENSAS.
-   CALCIFICACIONES CON CARACTERES BENIGNOS EN AMBAS MAMAS.
-  BI-RADS 2 (Según la ACR). Requerirá de estudio complementario.
RECOMENDACIONES:
- SUEGERIMOS COMPLEMENTAR EL ESTUDIO CON ECOGRAFÍA MAMARIA.